EDAD: 49 años
MOTIVO: Control
ANTECEDENTES FAMILIARES: No
TERAPIA HORMONAL: No
ÚLTIMA MENSTRUACIÓN: hace 3 meses
NÚMERO DE HIJOS: 2
MAMOGRAFÍA DIGITAL BILATERAL CRÁNEO-CAUDAL Y MEDIO LATERAL OBLÍCUAS
NO SE OBSERVAN ALTERACIONES CUTÁNEAS NI DEL PEZÓN.
LAS MAMAS SON MUY DENSAS, LO QUE DISMINUYE LA SENSIBILIDAD MAMOGRÁFICA (TIPO D).
EN AMBAS MAMAS IMPRESIONAN ALGUNAS IMÁGENES NODULARES OVALADAS, ISODENSAS Y DE MÁRGENES OSCURECIDOS, QUE MIDEN ENTRE 4 Y 10 MM DE DIÁMETRO MAYOR.
NO SE OBSERVAN CALCIFICACIONES SOSPECHOSAS.
SE VISUALIZAN CALCIFICACIONES REDONDEADAS AISLADAS EN AMBAS MAMAS.
IMÁGENES NODULARES CON CARACTERES GANGLIONARES EN AMBAS REGIONES PECTOAXILARES.
SIN CAMBIOS SIGNIFICATIVOS CON RESPECTO A MAMOGRAFÍAS ANTERIORES.
CONCLUSIÓN:
- MAMAS DENSAS.
- IMÁGENES NODULARES DE NATURALEZA A DETERMINAR EN AMBAS MAMAS.
- CALCIFICACIONES CON CARACTERES BENIGNOS EN AMBAS MAMAS.
- BI-RADS 0 (Según la ACR). Requerirá de estudio complementario.
RECOMENDACIONES:
- SE SUGIERE ECOGRAFÍA MAMARIA PARA POSTERIOR RECATEGORIZACIÓN.